Edad: 79 años
Motivo del estudio: Primer control mamográfico
Historia familiar: No
Terapia hormonal: No
FUM: hace 39 años
MAMOGRAFÍA DIGITALIZADA BILATERAL CRÁNEO-CAUDAL Y MEDIO LATERAL OBLÍCUAS
No se observan alteraciones cutáneas ni del pezón.
Las mamas están compuestas por tejido adiposo casi en su totalidad (ACR tipo a).
Se evidencian calcificaciones vasculares en ambas mamas y calcificaciones groseras en el CSE de la mama izquierda.
No se visualizan calcificaciones sospechosas de malignidad.
Imágenes nodulares con caracteres ganglionares en la región pectoaxilar derecha
No se cuenta con estudios previos para informe comparativo.
CONCLUSIÓN:
- Calcificaciones con caracteres benignos en ambas mamas.
- BI-RADS ® 2 (según la ACR).
RECOMENDACIONES:
- Se sugiere control mamográfico anual.